EDAD: 67 años
MOTIVO: Control
ANTECEDENTES FAMILIARES: No
TRATAMIENTO HORMONAL: T4
FUM: hace 29 años
NÚMERO DE HIJOS: 3
MAMOGRAFÍA DIGITAL BILATERAL CRÁNEO-CAUDAL Y MEDIO LATERAL OBLÍCUAS
NO SE OBSERVAN ALTERACIONES CUTÁNEAS NI DEL MAMELÓN.
LAS MAMAS ESTÁN COMPUESTAS POR SECTORES DISPERSOS DE DENSIDAD FIBROGLANDULAR (MAMAS TIPO B).
NO SE OBSERVAN CALCIFICACIONES SOSPECHOSAS.
SE VISUALIZAN CALCIFICACIONES REDONDEADAS AISLADAS EN AMBAS MAMAS.
IMÁGENES NODULARES CON CARACTERES GANGLIONARES EN AMBAS REGIONES PECTOAXILARES.
AMBAS REGIONES PECTOAXILARES PROMINENTES, MÁS MARCADO EL DEL LADO DERECHO, A EXPENSAS DE TEJIDO ADIPOSO.
CONCLUSIÓN:
- CALCIFICACIONES CON CARACTERES BENIGNOS EN AMBAS MAMAS.
- BI-RADS 2 (Según la ACR).
RECOMENDACIONES:
- SE SUGIERE CORRELACIÓN CON ECOGRAFÍA MAMARIA Y CONTROL MAMOGRÁFICO ANUAL.